Edad: 63 años
Motivo: Nódulo en mama izquierda
Historia familiar: No
Tratamiento hormonal: No
Última menstruación: hace 15 años
Hijos: 2
MAMOGRAFÍA DIGITALIZADA BILATERAL CRÁNEO-CAUDAL Y MEDIO LATERAL OBLÍCUAS
Las mamas están compuestas por sectores dispersos de densidad fibroglandular (ACR tipo b).
En la mama izquierda, se visualiza llamativo engrosamiento cutáneo, asociado a engrosamiento trabecular difuso, en probable relación a edema. En su CSE, plano medio, impresiona un área de asimetría focal, la cual requerirá de evaluación complementaria.
Se observan calcificaciones redondeadas aisladas en ambas mamas.
Imágenes nodulares con caracteres ganglionares en ambas regiones pectoaxilares, uno de ellos, en el lado izquierdo, se presenta de tamaño y densidad aumentados y de morfología alterada.
CONCLUSIÓN Y VALORACIÓN:
- Área de asimetría focal en mama izquierda.
- Engrosamiento trabecular difuso en mama izquierda, en probable relación a proceso inflamatorio.
- Adenopatía pectoaxilar izquierda.
- BI-RADS ® 0 (según la ACR).
RECOMENDACIONES:
- Se sugiere ecografía mamaria para posterior recategorización.